Edad: 45 años
Motivo: Control
Antecedentes familiares: No
Terapia hormonal: ACO y T4
Número de hijos: 2

MAMOGRAFÍA DIGITAL BILATERAL CRÁNEO-CAUDAL Y MEDIO LATERAL OBLÍCUAS
No se observan alteraciones cutáneas ni del mamelón.
Las mamas se presentan heterogéneamente densas, que podría ocultar algunos nódulos pequeños (mamas tipo c).
En el CSE, plano medio de la mama izquierda, se visualiza una imagen nodular redondeada, isodensa, circunscrita, de 6 mm de diámetro, con caracteres de ganglio linfático intramamario.
No se observan calcificaciones sospechosas.
Se visualizan calcificaciones redondeadas aisladas en ambas mamas.
Las regiones pectoaxilares abarcadas se presentan libres.
Sin cambios significativos con respecto a mamografía anterior.
CONCLUSIÓN:
- Mamas con áreas densas.
- Imagen nodular con carácter de GLI en mama izquierda.
- Calcificaciones con caracteres benignos en ambas mamas.
- Bi-rads 2 (según la ACR).
RECOMENDACIONES:
- Se sugiere correlación con ecografía mamaria debido al patrón mamográfico.